EDAD: 62 años
INDICACIÓN: Cirugía de mama derecha por nódulo
ANTECEDENTES FAMILIARES: No
TERAPIA HORMONAL: No
ÚLTIMA MENSTRUACIÓN: hace 7 años
HIJOS: 5
MAMOGRAFÍA DIGITALIZADA BILATERAL CRÁNEO-CAUDAL Y MEDIO LATERAL OBLÍCUAS
NO SE OBSERVAN ALTERACIONES CUTÁNEAS NI DEL PEZÓN.
LAS MAMAS SE PRESENTAN HETEROGÉNEAMENTE DENSAS QUE PODRÍA OCULTAR ALGUNOS NÓDULOS PEQUEÑOS (MAMAS TIPO C).
NO SE OBSERVAN CALCIFICACIONES SOSPECHOSAS.
SE VISUALIZAN CALCIFICACIONES VASCULARES INCIPIENTES EN AMBAS MAMAS Y UNA REDONDEADA AISLADA EN LA MAMA DERECHA.
IMÁGENES NODULARES CON CARACTERES GANGLIONARES EN AMBAS REGIONES PECTOAXILARES.
SIN CAMBIOS SIGNIFICATIVOS CON RESPECTO A MAMOGRAFÍA ANTERIOR REALIZADA EL 24-05-18 EN ESTE MISMO SERVICIO.
CONCLUSIÓN:
- MAMAS CON ÁREAS DENSAS.
- CALCIFICACIONES CON CARACTERES BENIGNOS EN AMBAS MAMAS.
- BI-RADS 2 (Según la ACR).
RECOMENDACIONES:
- SE SUGIERE CORRELACIÓN CON ECOGRAFÍA MAMARIA DEBIDO AL PATRÓN MAMOGRÁFICO.